Edad: 61 años
Indicación: Control
Antecedentes familiares: No
Tratamiento hormonal: No
FUM: hace 12 años
Número de hijos: 2

MAMOGRAFÍA DIGITALIZADA BILATERAL CRÁNEO-CAUDAL Y MEDIO LATERAL OBLÍCUAS
No se observan alteraciones cutáneas ni del pezón.
Las mamas están compuestas por sectores dispersos de densidad fibroglandular (tipo b).
En el CSE, plano posterior de la mama derecha, se visualiza una imagen nodular ovalada, isodensa, circunscrita, de 7 mm de diámetro mayor, con caracteres de ganglio linfático intramamario.
En la mama izquierda, impresionan algunas opacidades nodulares ovaladas, isodensas y de márgenes oscurecidos, que miden entre 4 y 6 mm de diámetro mayor, ya visualizadas en mamografía anterior.
No se observan calcificaciones sospechosas.
Se evidencian calcificaciones vasculares incipientes en ambas mamas.
Imágenes nodulares con caracteres ganglionares en ambas regiones pectoaxilares.
CONCLUSIÓN:
- Imagen nodular con carácter de GLI en la mama derecha.
- Opacidades nodulares de naturaleza a determinar en la mama izquierda.
- Calcificaciones con caracteres benignos en ambas mamas.
- Bi-rads 0 (según la ACR). Requerirá de estudio complementario.
RECOMENDACIONES:
- Se sugiere ecografía mamaria para posterior recategorización.